Edad: 50 años
Motivo del estudio: Control
Historia familiar: No
Tratamiento hormonal: No
Última menstruación: este mes
Número de hijos: 4

MAMOGRAFÍA DIGITALIZADA BILATERAL CRÁNEO-CAUDAL Y MEDIO LATERAL OBLÍCUAS
No se observan alteraciones cutáneas ni del pezón.
Las mamas son muy densas, lo que disminuye la sensibilidad mamográfica (ACR tipo d).
En ambas mamas impresionan algunas opacidades nodulares ovaladas, isodensas y de márgenes oscurecidos, que miden entre 3 y 6 mm de diámetro mayor.
No se visualizan calcificaciones sospechosas de malignidad.
Se evidencian calcificaciones puntiformes aisladas en ambas mamas.
Imágenes nodulares con caracteres ganglionares, en la región pectoaxilar derecha.
CONCLUSIÓN:
- Mamas densas.
- Opacidades nodulares de naturaleza a determinar en ambas mamas.
- Calcificaciones con caracteres benignos en ambas mamas.
- BI-RADS ® 0 (según la ACR).
RECOMENDACIONES:
- Se sugiere ecografía mamaria para posterior recategorización.